Edad: 63 años
Motivo del estudio: Control
Antecedentes familiares: Abuela(s)
Tratamiento hormonal: No
Última menstruación: hace 14 años
Número de hijos: 3
MAMOGRAFÍA DIGITALIZADA BILATERAL CRÁNEO-CAUDAL Y MEDIO LATERAL OBLÍCUAS
No se observan alteraciones cutáneas ni del pezón.
Las mamas están compuestas por sectores dispersos de densidad fibroglandular (ACR tipo b).
En el CSE, plano medio de la mama izquierda, se observa una imagen nodular ovalada, isodensa, circunscrita, de 6 mm de diámetro mayor, con caracteres de ganglio linfático intramamario.
Se evidencian calcificaciones vasculares en ambas mamas.
No se visualizan calcificaciones sospechosas de malignidad.
Imágenes nodulares con caracteres ganglionares, en ambas regiones pectoaxilares.
No se cuenta con estudios previos para informe comparativo.
IMPRESIÓN DIAGNÓSTICA Y VALORACIÓN:
- Imagen nodular con carácter de GLI en la mama izquierda.
- Calcificaciones con caracteres benignos en ambas mamas.
- BI-RADS ® 1 (según la ACR).
RECOMENDACIONES:
- Se sugiere control anual.